EDAD: 45 años
MOTIVO DEL ESTUDIO: Control
ANTECEDENTES FAMILIARES: No
TRATAMIENTO HORMONAL: No
ÚLTIMA MENSTRUACIÓN: el mes pasado
NÚMERO DE HIJOS: 0
MAMOGRAFÍA DIGITAL BILATERAL CRÁNEO-CAUDAL Y MEDIO LATERAL OBLÍCUAS
NO SE OBSERVAN ALTERACIONES CUTÁNEAS NI DEL MAMELÓN.
LAS MAMAS SE PRESENTAN HETEROGÉNEAMENTE DENSAS QUE PODRÍAN OCULTAR ALGUNOS NÓDULOS PEQUEÑOS, OBSERVÁNDOSE MAYOR CONFLUENCIA ESTROMAL EN AMBAS REGIONES RETROAREOLARES (MAMAS TIPO C).
EN AMBAS MAMAS IMPRESIONAN ALGUNAS OPACIDADES NODULARES OVALADAS, ISODENSAS Y DE MÁRGENES OSCURECIDOS, QUE MIDEN ENTRE 3 Y 6 MM DE DIÁMETRO MAYOR.
NO SE OBSERVAN CALCIFICACIONES SOSPECHOSAS.
SE EVIDENCIAN CALCIFICACIONES AISLADAS CON CARACTERES DE BENIGNIDAD EN AMBAS MAMAS.
IMÁGENES NODULARES CON CARACTERES GANGLIONARES EN AMBAS REGIONES PECTOAXILARES.
CONCLUSIÓN:
- MAMAS CON ÁREAS DENSAS.
- OPACIDADES NODULARES DE NATURALEZA A DETERMINAR EN AMBAS MAMAS.
- CALCIFICACIONES CON CARACTERES BENIGNOS EN AMBAS MAMAS.
- BI-RADS 0 (Según la ACR). Requerirá de estudio complementario.
RECOMENDACIONES:
- SE SUGIERE ECOGRAFÍA MAMARIA PARA POSTERIOR RECATEGORIZACIÓN.